Edad: 45 años
Motivo: Control
Historia familiar: No
Terapia hormonal: No
Última menstruación: el mes pasado
Número de hijos: 2
MAMOGRAFÍA DIGITAL BILATERAL CRÁNEO-CAUDAL Y MEDIO LATERAL OBLÍCUAS
NO SE OBSERVAN ALTERACIONES CUTÁNEAS NI DEL MAMELÓN.-
LAS MAMAS SE PRESENTAN HETEROGÉNEAMENTE DENSAS QUE PODRÍA OCULTAR ALGUNOS NÓDULOS PEQUEÑOS (MAMAS TIPO C).-
EN LA INCIDENCIA MLO, CUADRANTE SUPERIOR PLANO POSTERIOR DE LA MAMA DERECHA, SE VISUALIZAN TRES IMÁGENES NODULARES OVALADAS, ISODENSAS, CIRCUNSCRIPTAS, DE 4, 5 Y 6 MM DE DIÁMETRO MAYOR, CON CARACTERES DE GANGLIOS LINFÁTICOS INTRAMAMARIOS.-
NO SE OBSERVAN  CALCIFICACIONES SOSPECHOSAS.-
LAS REGIONES PECTOAXILARES ABARCADAS SE PRESENTAN LIBRES.-
CONCLUSIÓN:
- MAMAS CON ÁREAS DENSAS.-
- IMÁGENES NODULARES CON CARACTERES DE GLI EN MAMA DERECHA.-
- BI-RADS 2 (Según la ACR).-
RECOMENDACIONES:
- SE SUGIERE CORRELACIÓN CON ECOGRAFÍA MAMARIA DEBIDO AL PATRÓN MAMOGRÁFICO.-